Edad: 44 años
Indicación: Control
Antecedentes familiares: No
Tratamiento hormonal: No
FUM: hace 3 años
Hijos: 2

MAMOGRAFÍA DIGITAL BILATERAL CRÁNEO-CAUDAL Y MEDIO LATERAL OBLÍCUAS
NO SE OBSERVAN ALTERACIONES CUTÁNEAS NI DEL MAMELÓN.-
LAS MAMAS ESTÁN COMPUESTAS POR SECTORES DISPERSOS DE DENSIDAD FIBROGLANDULAR (MAMAS TIPO B).
EN LA INCIDENCIA MLO, REGIÓN RETROAREOLAR, PLANO POSTERIOR DE LA MAMA DERECHA, SE VISUALIZA UN ÁREA DE ASIMETRÍA DE ASPECTO NODULAR Y MÁRGENES IRREGULARES, DE 9 MM, LA CUAL REQUERIRÁ DE ESTUDIOS COMPLEMENTARIOS.
NO SE OBSERVAN CALCIFICACIONES SOSPECHOSAS.
IMÁGENES NODULARES VISUALIZADAS PARCIALMENTE, CON CARACTERES GANGLIONARES, EN AMBAS REGIONES PECTOAXILARES.-
CONCLUSIÓN:
- ÁREA DE DENSIDAD ASIMÉTRICA EN MAMA DERECHA.-
- BI-RADS 0 (Según la ACR).
RECOMENDACIONES:
- SE SUGIERE ECOGRAFÍA MAMARIA EN PRIMER TÉRMINO Y OTROS ESTUDIOS SEGÚN CRITERIO DEL MÉDICO TRATANTE.